Edad: 53 años
Indicación: Control
Historia familiar: Abuela(s)
Terapia hormonal: No
FUM: hace 8 años
Hijos: 3
MAMOGRAFÍA DIGITALIZADA BILATERAL CRÁNEO-CAUDAL Y MEDIO LATERAL OBLÍCUAS
NO SE OBSERVAN ALTERACIONES CUTÁNEAS NI DEL PEZÓN.
LAS MAMAS ESTÁN COMPUESTAS POR TEJIDO ADIPOSO CASI EN SU TOTALIDAD (MAMAS TIPO A).
NO SE OBSERVAN CALCIFICACIONES SOSPECHOSAS.
SE EVIDENCIA UNA CALCIFICACIÓN ANULAR EN LA REGIÓN RETROAREOLAR DE LA MAMA IZQUIERDA.
IMAGEN NODULAR VISUALIZADO PARCIALMENTE, CON CARÁCTER GANGLIONAR, EN LA REGIÓN PECTOAXILAR IZQUIERDA.
CONCLUSIÓN:
- CALCIFICACIÓN CON CARÁCTER BENIGNO EN LA MAMA IZQUIERDA.
- BI-RADS 2 (Según la ACR).
RECOMENDACIONES:
- SE SUGIERE CONTROL MAMOGRÁFICO ANUAL.